Edad: 44 años
Motivo del estudio: Primer control
Antecedentes familiares: No
Terapia hormonal: No
FUM: el mes pasado
Hijos: 4
MAMOGRAFÍA DIGITAL BILATERAL CRÁNEO-CAUDAL Y MEDIO LATERAL OBLÍCUAS
NO SE OBSERVAN ALTERACIONES CUTÁNEAS NI DEL MAMELÓN.-
LAS MAMAS ESTÁN COMPUESTAS POR SECTORES DISPERSOS DE DENSIDAD FIBROGLANDULAR (MAMAS TIPO B).
NO SE OBSERVAN CALCIFICACIONES SOSPECHOSAS.-
IMÁGENES NODULARES VISUALIZADOS PARCIALMENTE, CON CARACTERES GANGLIONARES, EN AMBAS REGIONES PECTOAXILARES.-
CONCLUSIÓN:
- MAMOGRAFÍA DENTRO DE LOS PARÁMETROS NORMALES PARA LA EDAD DE LA PACIENTE.-
- BI-RADS 1 (Según la ACR).
RECOMENDACIONES:
- SE SUGIERE CORRELACIÓN CON ECOGRAFÍA MAMARIA Y CONTROLES SEGÚN CRITERIO DEL MÉDICO TRATANTE.-